Edad: 52 años
Motivo del estudio: Control
Antecedentes familiares: Tía(s)
Tratamiento hormonal: No
FUM: hace 9 meses
Número de hijos: 2

MAMOGRAFÍA DIGITALIZADA BILATERAL CRÁNEO-CAUDAL Y MEDIO LATERAL OBLÍCUAS
No se observan alteraciones cutáneas ni del pezón.
Las mamas se presentan heterogéneamente densas que podría ocultar algunos nódulos pequeños (ACR tipo c).
En el CSE, plano posterior de la mama derecha, se observa una imagen nodular ovalada, isodensa, circunscrita, de 6 mm de diámetro mayor, con caracteres de ganglio linfático intramamario.
Se evidencian calcificaciones con caracteres benignos en ambas mamas.
No se visualizan calcificaciones sospechosas de malignidad.
Imágenes nodulares con caracteres ganglionares, en ambas regiones pectoaxilares.
No se cuenta con mamografía previa para informe comparativo.
Ecografía mamaria realizada en la fecha de hoy informa mamas ecográficamente normales.
IMPRESIÓN DIAGNOSTICA Y VALORACIÓN:
- Mamas con áreas densas.
- Imagen nodular con carácter de GLI en la mama derecha, sin traducción ecográfica.
- Calcificaciones con caracteres benignos en ambas mamas.
- BI-RADS ® 2 (según la ACR).
RECOMENDACIONES:
- Se sugiere control anual.